Edad: 50 años
Motivo del estudio: Control
Historia familiar: No
Tratamiento hormonal: No
FUM: hace 6 años
Número de hijos: 2
MAMOGRAFÍA DIGITALIZADA BILATERAL CRÁNEO-CAUDAL Y MEDIO LATERAL OBLÍCUAS
No se observan alteraciones cutáneas ni del pezón.
Las mamas están compuestas por sectores dispersos de densidad fibroglandular (ACR tipo b).
En la incidencia MLO, región superior, plano medio de la mama izquierda, impresiona un área de asimetría, de aspecto nodular, la cual requerirá de evaluación complementaria.
No se visualizan calcificaciones sospechosas de malignidad.
Imágenes nodulares con caracteres ganglionares en ambas regiones pectoaxilares.
No se cuenta con estudios previos para informe comparativo.
CONCLUSIÓN:
- Asimetría nodular en mama izquierda.
- BI-RADS ® 0 (según la ACR).
RECOMENDACIONES:
- Se sugiere correlación con ecografía mamaria para posterior recategorización.